Edad: 81 años
Motivo: Control
Antecedentes familiares: Sobrina
Terapia hormonal: No
FUM: hace 34 años
Hijos: 5

MAMOGRAFÍA DIGITALIZADA BILATERAL CRÁNEO-CAUDAL Y MEDIO LATERAL OBLÍCUAS
No se observan alteraciones cutáneas ni del pezón.
Las mamas están compuestas por tejido adiposo casi en su totalidad (mamas tipo a).
No se observan calcificaciones sospechosas.
Se evidencian calcificaciones vasculares en ambas mamas.
Las regiones pectoaxilares abarcadas se presentan libres.
CONCLUSIÓN:
- Calcificaciones con caracteres benignos en ambas mamas.
- Bi-rads 2 (según la ACR).
RECOMENDACIONES:
- Se sugiere control mamográfico anual.